Edad: 48 años
Indicación: Primer control mamográfico
Antecedentes familiares: No
Tratamiento hormonal: ACI
Última menstruación: el mes pasado
Número de hijos: 2

MAMOGRAFÍA DIGITALIZADA BILATERAL CRÁNEO-CAUDAL Y MEDIO LATERAL OBLÍCUAS
No se observan alteraciones cutáneas ni del pezón.
Las mamas están compuestas por sectores dispersos de densidad fibroglandular (ACR tipo b).
En el CSE, plano medio de la mama derecha, se visualiza una imagen nodular ovalada, isodensa, circunscrita, de 6 mm de diámetro mayor (¿ganglio linfático intramamario?).
No se evidencian calcificaciones sospechosas de malignidad.
Imagen nodular visualizado parcialmente, con carácter ganglionar, en la región pectoaxilar izquierda.
No se cuenta con estudios previos para informe comparativo.
CONCLUSIÓN:
- Imagen nodular de naturaleza a determinar en la mama derecha.
- BI-RADS ® 0 (según la ACR).
RECOMENDACIONES:
- Se sugiere ecografía mamaria para posterior recategorización.